Edad: 56 años
Motivo: No contamos con datos clínicos
Historia familiar: No
Terapia hormonal: T4
Última menstruación: hace 4 años
Número de hijos: 0
MAMOGRAFÍA DIGITALIZADA BILATERAL CRÁNEO-CAUDAL Y MEDIO LATERAL OBLÍCUAS
Mama derecha: Compuesta por tejido adiposo casi en su totalidad (tipo a). En el CII, se visualiza parcialmente una imagen nodular de densidad mixta, de aproximadamente 50 mm de diámetro mayor, asociada a calcificaciones, a imágenes de densidad metálica y a retracción cutánea, a correlacionar con antecedente quirúrgico de la paciente.
Mama izquierda: Compuesta por sectores dispersos de densidad fibroglandular (tipo b). Se observan calcificaciones redondeadas aisladas.
Imagen nodular visualizado parcialmente, con carácter ganglionar, en la región pectoaxilar izquierda. Se evidencia retracción cutánea en la región pectoaxilar derecha, sin imágenes ganglionares.
No se cuenta con estudios previos para informe comparativo.
VALORACIÓN:
- BI-RADS ® 0 (según la ACR). Requerirá de imágenes adicionales.
RECOMENDACIONES:
- Se sugiere correlación con ecografía mamaria y/o con estudios anteriores para posterior recategorización.